Edad: 47 años
Motivo del estudio: Control
Antecedentes familiares: Hermana(s)
Terapia hormonal: No
Última menstruación: el mes pasado
Hijos: 2

MAMOGRAFÍA DIGITALIZADA BILATERAL CRÁNEO-CAUDAL Y MEDIO LATERAL OBLÍCUAS
No se observan alteraciones cutáneas ni del pezón.
Las mamas están compuestas por sectores dispersos de densidad fibroglandular (ACR tipo b).
En ambas mamas se observan algunas imágenes nodulares ovaladas, isodensas y de márgenes oscurecidos que miden entere 4 y 14 mm de diámetro mayor, ya visualizadas en estudio anterior.
En la incidencia CC, región externa, plano medio de la mama izquierda, impresiona un área de asimetría, descrita como opacidad nodular, en mamografía anterior.
Se evidencian calcificaciones puntiformes aisladas en ambas mamas.
No se visualizan calcificaciones sospechosas de malignidad.
Imágenes nodulares con caracteres ganglionares, en ambas regiones pectoaxilares.
En ambas regiones pectoaxilares impresiona estroma mamario escaso (paciente con antecedente de cirugía de mama axilar bilateral).
CONCLUSIÓN Y VALORACIÓN:
- Imágenes nodulares en ambas mamas y área de asimetría en mama izquierda, las cuales, según ecografía mamaria con la que contamos, corresponderían a nódulos sólidos bilaterales y formación quística en mama derecha.
- Calcificaciones con caracteres benignos en ambas mamas.
- En confrontación mamográfica y ecográfica, corresponde a BI-RADS ® 3 (según la ACR).
RECOMENDACIONES:
- Se sugiere control semestral.